Edad: 44 años
Motivo del estudio: Primer control mamográfico
Historia familiar: Tía(s)
Terapia hormonal: No
FUM: el mes pasado
Hijos: 3
MAMOGRAFÍA DIGITALIZADA BILATERAL CRÁNEO-CAUDAL Y MEDIO LATERAL OBLÍCUAS
No se observan alteraciones cutáneas ni del pezón.
Las mamas están compuestas por sectores dispersos de densidad fibroglandular (ACR tipo b).
No se visualizan calcificaciones sospechosas de malignidad.
Se evidencian calcificaciones puntiformes aisladas en ambas mamas.
Imagen nodular con carácter ganglionar, en la región pectoaxilar izquierda.
No se cuenta con estudios previos para informe comparativo.
CONCLUSIÓN:
- Calcificaciones con caracteres benignos en ambas mamas.
- BI-RADS ® 2 (según la ACR).
RECOMENDACIONES:
- Se sugiere correlación con ecografía mamaria y control mamográfico anual.